Edad: 44 años
Motivo del estudio: Control
Historia familiar: Tía(s)
Tratamiento hormonal: No
FUM: hace 1 año
Hijos: 2

MAMOGRAFÍA DIGITALIZADA BILATERAL CRÁNEO-CAUDAL Y MEDIO LATERAL OBLÍCUAS
No se observan alteraciones cutáneas ni del pezón.
Las mamas están compuestas por sectores dispersos de densidad fibroglandular (ACR tipo b).
No se logra apreciar nódulos, asimetrías ni áreas de distorsión parenquimatosa.
No se visualizan calcificaciones sospechosas de malignidad.
Se evidencian calcificaciones puntiformes aisladas en ambas mamas.
Imágenes nodulares con caracteres ganglionares, en ambas regiones pectoaxilares.
Sin cambios significativos con respecto a mamografía anterior.
CONCLUSIÓN Y VALORACIÓN:
- Calcificaciones con caracteres benignos en ambas mamas.
- BI-RADS ® 2 (según la ACR).
RECOMENDACIONES:
- Se sugiere control anual.